Edad: 40 años
Motivo: Primer control mamográfico
Historia familiar: No
Tratamiento hormonal: No
FUM: el mes pasado
Número de hijos: 1

MAMOGRAFÍA DIGITAL BILATERAL CRÁNEO-CAUDAL Y MEDIO LATERAL OBLÍCUAS
NO SE OBSERVAN ALTERACIONES CUTÁNEAS NI DEL MAMELÓN.
LAS MAMAS SON MUY DENSAS, LO QUE DISMINUYE LA SENSIBILIDAD MAMOGRÁFICA (TIPO D).
NO SE OBSERVAN CALCIFICACIONES SOSPECHOSAS.
IMÁGENES NODULARES CON CARACTERES GANGLIONARES EN AMBAS REGIONES PECTOAXILARES, LAS DEL LADO DERECHO PARCIALMENTE VISUALIZADAS.
CONCLUSIÓN:
- MAMAS DENSAS.
- BI-RADS 1 (Según la ACR).
RECOMENDACIONES:
- SE SUGIERE ECOGRAFÍA MAMARIA DEBIDO AL PATRÓN MAMOGRÁFICO.